Edad: 50 años
Motivo del estudio: Control
Historia familiar: No
Terapia hormonal: No
Última menstruación: hace 3 meses
Número de hijos: 5
MAMOGRAFÍA DIGITAL BILATERAL CRÁNEO-CAUDAL Y MEDIO LATERAL OBLÍCUAS
NO SE OBSERVAN ALTERACIONES CUTÁNEAS.-
LAS MAMAS SE PRESENTAN HETEROGÉNEAMENTE DENSAS QUE PODRÍA OCULTAR ALGUNOS NÓDULOS PEQUEÑOS (MAMAS TIPO C).-
NO SE OBSERVAN  CALCIFICACIONES SOSPECHOSAS.-
IMÁGENES NODULARES CON CARACTERES GANGLIONARES EN AMBAS REGIONES PECTOAXILARES.-
CONCLUSIÓN:
- MAMAS CON ÁREAS DENSAS.-
- BI-RADS 1 (Según la ACR).-
RECOMENDACIONES:
- SE SUGIERE CORRELACIÓN CON ECOGRAFÍA MAMARIA DEBIDO AL PATRÓN MAMOGRÁFICO.-